Edad: 63 años
Motivo: Control
Antecedentes familiares: No
Tratamiento hormonal: No
Última menstruación: hace 11 años
Número de hijos: 2

MAMOGRAFÍA DIGITALIZADA BILATERAL CRÁNEO-CAUDAL Y MEDIO LATERAL OBLÍCUAS
No se observan alteraciones cutáneas ni del pezón.
Las mamas se presentan heterogéneamente densas en ambas regiones retroareolares, que podría ocultar algunos nódulos pequeños, el resto de las dos mamas se compone de sectores dispersos de densidad fibroglandular (ACR tipo c).
No se visualizan calcificaciones sospechosas de malignidad.
Se evidencian calcificaciones vasculares incipientes y puntiformes aisladas en ambas mamas y anulares en la mama derecha.
Imágenes nodulares con caracteres ganglionares en ambas regiones pectoaxilares.
Sin cambios significativos con respecto a mamografía anterior.
CONCLUSIÓN Y VALORACIÓN:
- Mamas con áreas densas.
- Calcificaciones con caracteres benignos en ambas mamas.
- BI-RADS ® 2 (según la ACR).
RECOMENDACIONES:
- Se sugiere correlación con ecografía mamaria debido al patrón mamográfico y control mamográfico anual.